EDAD: 43 años
MOTIVO DEL ESTUDIO: Control
HISTORIA FAMILIAR: No
TRATAMIENTO HORMONAL: No
FUM: el mes pasado
NÚMERO DE HIJOS: 2

MAMOGRAFÍA DIGITALIZADA BILATERAL CRÁNEO-CAUDAL Y MEDIO LATERAL OBLÍCUAS
No se observan alteraciones cutáneas ni del pezón.
Las mamas están compuestas por sectores dispersos de densidad fibroglandular (ACR tipo b).
No se logra apreciar nódulos, asimetrías ni distorsión de la arquitectura parenquimatosa.
No se visualizan calcificaciones sospechosas de malignidad.
Imagen nodular visualizado parcialmente, con carácter ganglionar, en la región pectoaxilar derecha.
Sin cambios significativos con respecto a mamografía anterior.
Ecografía mamaria previa informa mamas ecográficamente normales.
CONCLUSIÓN Y VALORACIÓN:
- Mamografía dentro de los parámetros normales para la edad de la paciente.
- BI-RADS ® 1 (según la ACR).
RECOMENDACIONES:
- Se sugiere control anual.